Edad: 48 años
Motivo: Control
Antecedentes familiares: No
Tratamiento hormonal: No
Última menstruación: este mes
Hijos: 2
MAMOGRAFÍA DIGITALIZADA BILATERAL CRÁNEO-CAUDAL Y MEDIO LATERAL OBLÍCUAS
No se observan alteraciones cutáneas ni del pezón.
Las mamas están compuestas por sectores dispersos de densidad fibroglandular (ACR tipo b).
En ambas mamas impresionan algunas áreas de asimetrías, de aspecto nodular, las cuales requerirán de evaluación ecográfica complementaria.
Se evidencian calcificaciones vasculares incipientes en ambas mamas.
No se visualizan calcificaciones sospechosas de malignidad.
Imágenes nodulares con caracteres ganglionares en la región pectoaxilar izquierda.
No se cuenta con estudios previos para informe comparativo.
CONCLUSIÓN:
- Asimetrías nodulares bilaterales.
- Calcificaciones con caracteres benignos en ambas mamas.
- BI-RADS ® 0 (según la ACR). Requerirá de estudio complementario.
RECOMENDACIONES:
- Se sugiere ecografía mamaria para posterior recategorización.